Edad: 49 años
Indicación: Control
Antecedentes familiares: No
Terapia hormonal: No
FUM: hace 1 año
Hijos: 2
MAMOGRAFÍA DIGITALIZADA BILATERAL CRÁNEO-CAUDAL Y MEDIO LATERAL OBLÍCUAS
No se observan alteraciones cutáneas ni del pezón.
Las mamas están compuestas por sectores dispersos de densidad fibroglandular (ACR tipo b).
No se logra apreciar nódulos, asimetrías ni distorsión de la arquitectura parenquimatosa.
No se visualizan calcificaciones sospechosas de malignidad.
Imágenes nodulares con caracteres ganglionares en ambas regiones pectoaxilares.
Sin cambios significativos con respecto a mamografía anterior.
CONCLUSIÓN Y VALORACIÓN:
- Mamografía dentro de los parámetros normales para la edad de la paciente.
- BI-RADS ® 1 (según la ACR).
RECOMENDACIONES:
- Se sugiere control mamográfico anual.